EDAD: 61 años
MOTIVO: Mastectomía derecha – Control
ANTECEDENTES FAMILIARES: Madre
TERAPIA HORMONAL: No
ÚLTIMA MENSTRUACIÓN: hace 21 años
NÚMERO DE HIJOS: 1

MAMOGRAFÍA DIGITALIZADA IZQUIERDA CRÁNEO-CAUDAL, MEDIO LATERAL OBLÍCUA Y LATERAL ESTRICTA
NO SE OBSERVAN ALTERACIONES CUTÁNEAS NI DEL PEZÓN.
LA MAMA ESTÁ COMPUESTA POR SECTORES DISPERSOS DE DENSIDAD FIBROGLANDULAR (MAMA TIPO B).
NO SE OBSERVAN CALCIFICACIONES SOSPECHOSAS.
SE VISUALIZAN CALCIFICACIONES PUNTIFORMES AISLADAS.
LA REGIÓN PECTOAXILAR ABARCADA SE PRESENTA LIBRE.
IMPRESIONA UNA LIGERA DISMINUCIÓN DE LA DENSIDAD EN MAMARIA EN COMPARACIÓN CON MAMOGRAFÍA ANTERIOR.
CONCLUSIÓN:
- CALCIFICACIONES CON CARACTERES BENIGNOS.
- BI-RADS 2 (Según la ACR).
RECOMENDACIONES:
- SUGERIMOS CORRELACIÓN CON ECOGRAFÍA MAMARIA Y CONTROL MAMOGRÁFICO ANUAL.